EDAD: 41 años
MOTIVO DEL ESTUDIO: Control
HISTORIA FAMILIAR: No
TERAPIA HORMONAL: ACI
ÚLTIMA MENSTRUACIÓN: el mes pasado
NÚMERO DE HIJOS: 2

MAMOGRAFÍA DIGITALIZADA BILATERAL CRÁNEO-CAUDAL Y MEDIO LATERAL OBLÍCUAS
No se observan alteraciones cutáneas ni del pezón.
Las mamas están compuestas por sectores dispersos de densidad fibroglandular (ACR tipo b).
No se visualizan calcificaciones sospechosas de malignidad.
Las regiones pectoaxilares abarcadas se presentan libres.
En estudio actual no delimitamos opacidades nodulares en ambas mamas, descritas en mamografía anterior.
CONCLUSIÓN Y VALORACIÓN:
- Mamografía dentro de los parámetros normales para la edad de la paciente.
- BI-RADS ® 1 (según la ACR).
RECOMENDACIONES:
- Se sugiere correlación con ecografía mamaria y control mamográfico anual.